Edad: 45 años
Indicación: Punción mamaria hace 4 años
Antecedentes familiares: No
Terapia hormonal: No
Hijos: 3

MAMOGRAFÍA DIGITAL BILATERAL CRÁNEO-CAUDAL Y MEDIO LATERAL OBLÍCUAS
NO SE OBSERVAN ALTERACIONES CUTÁNEAS NI DEL MAMELÓN.
LAS MAMAS SE PRESENTAN HETEROGÉNEAMENTE DENSAS QUE PODRÍAN OCULTAR ALGUNOS NÓDULOS PEQUEÑOS (MAMAS TIPO C).
EN AMBAS MAMAS IMPRESIONAN ALGUNAS IMÁGENES NODULARES, MÁS NUMEROSAS DEL LADO DERECHO, OVALADAS, ISODENSAS Y DE MÁRGENES OSCURECIDOS, LAS DE MEJOR DELIMITACIÓN SE VISUALIZAN EN LA MAMA DERECHA, UNA EN EL CII, PLANO POSTERIOR, DE 9 MM DE DIÁMETRO Y OTRAS DOS EN LA REGIÓN RETROAREOLAR, PLANO ANTERIOR, DE 11 Y 8 MM DE DIÁMETRO MAYOR.
NO SE OBSERVAN CALCIFICACIONES SOSPECHOSAS.
SE EVIDENCIAN CALCIFICACIONES PUNTIFORMES AISLADAS EN AMBAS MAMAS.
IMÁGENES NODULARES VISUALIZADOS PARCIALMENTE, CON CARACTERES GANGLIONARES, EN LA REGIÓN PECTOAXILAR IZQUIERDA.
SIN CAMBIOS SIGNIFICATIVOS CON RESPECTO A MAMOGRAFÍA ANTERIOR REALIZADA EN FECHA 05-02-20 EN ESTE MISMO SERVICIO.
CONCLUSIÓN:
- MAMAS CON ÁREAS DENSAS.
- IMÁGENES NODULARES DE NATURALEZA A DETERMINAR EN AMBAS MAMAS.
- CALCIFICACIONES CON CARACTERES BENIGNOS EN AMBAS MAMAS.
- BI-RADS 0 (Según la ACR). Requerirá de imágenes adicionales.
RECOMENDACIONES:
- SE SUGIERE ECOGRAFÍA MAMARIA PARA POSTERIOR RECATEGORIZACIÓN Y CONTROLES SEGÚN CRITERIO DEL MÉDICO TRATANTE.